Edad: 39 años
Indicación: Primer control mamográfico
Historia familiar: No
Terapia hormonal: ACO
Última menstruación: este mes
Hijos: 1

MAMOGRAFÍA DIGITALIZADA BILATERAL CRÁNEO-CAUDAL Y MEDIO LATERAL OBLÍCUAS
No se observan alteraciones cutáneas ni del pezón.
Las mamas están compuestas por sectores dispersos de densidad fibroglandular (ACR tipo b).
En el CSE, plano posterior de la mama izquierda, se visualiza una imagen nodular, mejor delimitada en la incidencia MLO, ovalada, isodensa, circunscrita, de 6 mm de diámetro mayor, con caracteres de ganglio linfático intramamario.
No se visualizan calcificaciones sospechosas de malignidad.
Imágenes nodulares con caracteres ganglionares en ambas regiones pectoaxilares.
No se cuenta con estudios anteriores para informe comparativo.
CONCLUSIÓN Y VALORACIÓN:
- Imagen nodular con carácter de GLI en la mama izquierda.
- BI-RADS ® 2 (según la ACR).
RECOMENDACIONES:
- Se sugiere controles habituales acordes para la edad de la paciente.